Edad: 69 años
Motivo: Control
Antecedentes familiares: No
Tratamiento hormonal: No
Última menstruación: hace 24 años
Número de hijos: 5
MAMOGRAFÍA DIGITALIZADA BILATERAL CRÁNEO-CAUDAL Y MEDIO LATERAL OBLÍCUAS
No se observan alteraciones cutáneas ni del pezón.
Las mamas están compuestas por sectores dispersos de densidad fibroglandular, observándose mayor confluencia estromal en ambas regiones retroareolares (ACR tipo b).
No se visualizan calcificaciones sospechosas de malignidad.
Se evidencian calcificaciones puntiformes aisladas en ambas mamas.
Imagen nodular visualizado parcialmente, con carácter ganglionar, en la región pectoaxilar derecha.
En estudio actual impresiona una ligera disminución de la densidad mamaria, en relación a mamografía anterior.
CONCLUSIÓN Y VALORACIÓN:
- Calcificaciones con caracteres benignos en ambas mamas.
- BI-RADS ® 2 (según la ACR).
RECOMENDACIONES:
- Se sugiere control anual.